Edad: 57 años
Indicación: Control
Antecedentes familiares: Tía(s)
Terapia hormonal: No
FUM: hace 14 años
Número de hijos: 0

MAMOGRAFÍA DIGITALIZADA BILATERAL CRÁNEO-CAUDAL Y MEDIO LATERAL OBLÍCUAS
No se observan alteraciones cutáneas ni del pezón.
Las mamas se presentan heterogéneamente densas que podría ocultar algunos nódulos pequeños (ACR tipo c).
En la región retroareolar de la mama izquierda, impresiona una opacidad nodular ovalada, isodensa y de márgenes oscurecidos, de 7 mm de diámetro mayor, ya delimitada en mamografías anteriores.
No se visualizan calcificaciones sospechosas de malignidad.
Se evidencian calcificaciones redondeadas aisladas en ambas mamas.
Imágenes nodulares con caracteres ganglionares en ambas regiones pectoaxilares.
CONCLUSIÓN Y VALORACIÓN:
- Mamas con áreas densas.
- Opacidad nodular en mama izquierda, la cual, según última ecografía mamaria con la que contamos, correspondería a formación quística.
- Calcificaciones con caracteres benignos en ambas mamas.
- BI-RADS ® 2 (según la ACR).
RECOMENDACIONES:
- Se sugiere correlación con ecografía mamaria actualizada y control mamográfico anual.